Edad: 49 años
Motivo: Control
Historia familiar: Prima(s)
Terapia hormonal: No
Última menstruación: hace 3 años
Hijos: 2

MAMOGRAFÍA DIGITALIZADA BILATERAL CRÁNEO-CAUDAL Y MEDIO LATERAL OBLÍCUAS
No se observan alteraciones cutáneas ni del pezón.
Las mamas están compuestas por sectores dispersos de densidad fibroglandular (ACR tipo b).
En el CSE, plano posterior de ambas mamas, se visualizan dos pequeñas imágenes nodulares ovaladas, isodensas, circunscritas, la del lado derecho de 4 mm y la del izquierdo de 3 mm de diámetro mayor, ya delimitadas en mamografía anterior, con caracteres de ganglios linfáticos intramamarios.
Se evidencian calcificaciones puntiformes aisladas en ambas mamas.
No se observan calcificaciones sospechosas de malignidad.
Imágenes nodulares con caracteres ganglionares en ambas regiones pectoaxilares.
CONCLUSIÓN Y VALORACIÓN:
- Imágenes nodulares con caracteres de GLI en ambas mamas.
- Calcificaciones con caracteres benignos en ambas mamas.
- BI-RADS ® 2 (según la ACR).
RECOMENDACIONES:
- Se sugiere correlación con ecografía mamaria y control mamográfico anual.